Edad: 57 años
Motivo del estudio: Control
Antecedentes familiares: No
Tratamiento hormonal: No
FUM: hace 6 años
Hijos: 2
MAMOGRAFÍA DIGITALIZADA BILATERAL CRÁNEO-CAUDAL Y MEDIO LATERAL OBLÍCUAS
NO SE OBSERVAN ALTERACIONES CUTÁNEAS NI DEL PEZÓN.
LAS MAMAS ESTÁN COMPUESTAS POR SECTORES DISPERSOS DE DENSIDAD FIBROGLANDULAR (MAMAS TIPO B).
EN AMBAS MAMAS SE VISUALIZAN VARIAS IMÁGENES NODULARES OVALADAS, ISODENSAS, CIRCUNSCRITAS, QUE MIDEN ENTRE 5 Y 10 MM DE DIÁMETRO MAYOR, ALGUNAS CON CALCIFICACIONES GROSERAS, EN “PALOMITAS DE MAÍZ” ASOCIADAS, COMPATIBLES CON FIBROADENOMAS EN INVOLUCIÓN.
NO SE OBSERVAN CALCIFICACIONES SOSPECHOSAS.
IMÁGENES NODULARES CON CARACTERES GANGLIONARES, EN AMBAS REGIONES PECTOAXILARES.
CONCLUSIÓN:
- IMÁGENES NODULARES DE NATURALEZA A DETERMINAR EN AMBAS MAMAS.
- BI-RADS 0 (Según la ACR). Requerirá de estudio complementario.
RECOMENDACIONES:
- SE SUGIERE ECOGRAFÍA MAMARIA PARA POSTERIOR RECATEGORIZACIÓN.